Edad: 56 años
Motivo del estudio: Control
Historia familiar: No
Tratamiento hormonal: No
Hijos: 5

MAMOGRAFÍA DIGITALIZADA BILATERAL CRÁNEO-CAUDAL Y MEDIO LATERAL OBLÍCUAS
No se observan alteraciones cutáneas ni del pezón.
Las mamas se presentan heterogéneamente densas que podría ocultar algunos nódulos pequeños (ACR tipo c).
En el CSE, plano posterior de la mama derecha, impresiona una opacidad nodular ovalada, isodensa y de márgenes oscurecidos, de 8 mm de diámetro mayor, no delimitada en mamografía anterior.
No se visualizan calcificaciones sospechosas de malignidad.
Se evidencian calcificaciones redondeadas aisladas en ambas mamas.
Imágenes nodulares con caracteres ganglionares en ambas regiones pectoaxilares.
CONCLUSIÓN Y VALORACIÓN:
- Mamas con áreas densas.
- Opacidad nodular de naturaleza a determinar en mama derecha.
- Calcificaciones con caracteres benignos en ambas mamas.
- BI-RADS ® 0 (según la ACR).
RECOMENDACIONES:
- Se sugiere correlación con ecografía mamaria para posterior recategorización.